Edad: 43 años
Motivo: Control
Antecedentes familiares: Hermana(s)
Terapia hormonal: No
FUM: este mes
Número de hijos: 1
MAMOGRAFÍA DIGITALIZADA BILATERAL CRÁNEO-CAUDAL Y MEDIO LATERAL OBLÍCUAS
No se observan alteraciones cutáneas ni del pezón.
Las mamas se presentan heterogéneamente densas y con patrón micronodular (ACR tipo c).
En ambas mamas impresionan algunas opacidades nodulares ovaladas, isodensas y de márgenes oscurecidos, que miden entre 3 y 7 mm de diámetro mayor.
Se evidencian calcificaciones puntiformes aisladas en ambas mamas.
No se visualizan calcificaciones sospechosas de malignidad.
Imágenes nodulares con caracteres ganglionares, en ambas regiones pectoaxilares.
No se cuenta con estudios previos para informe comparativo.
IMPRESIÓN DIAGNOSTICA Y VALORACIÓN:
- Mamas con áreas densas y patrón micronodular.
- Opacidades nodulares, de naturaleza a determinar, en ambas mamas.
- Calcificaciones con caracteres benignos en ambas mamas.
- BI-RADS ® 0 (según la ACR). Requerirá de estudio complementario.
RECOMENDACIONES:
- Se sugiere correlación con ecografía mamaria para posterior recategorización.